Edad: 48 años
Motivo: Cirugía conservadora de mama derecha por Cancer en el 2021
Historia familiar: No
Tratamiento hormonal: No
Última menstruación: el mes pasado
Número de hijos: 2
MAMOGRAFÍA DIGITALIZADA BILATERAL CRÁNEO-CAUDAL Y MEDIO LATERAL OBLÍCUAS
Las mamas están compuestas por sectores dispersos de densidad fibroglandular (ACR tipo b).
En el CSE y región pectoaxilar derecha, se observa retracción cutánea, además de ligero engrosamiento trabecular difuso y cutáneo peri e infra areolar, a correlacionar con antecedente de la paciente (cirugía y tratamiento neoadyuvante).
No se visualizan calcificaciones sospechosas de malignidad.
Imágenes nodulares con caracteres ganglionares, en la región pectoaxilar izquierda.
En estudio actual ya no evidenciamos la asimetría global de densidad en la mama derecha, descrita en mamografía anterior.
VALORACIÓN:
- BI-RADS ® 2 (según la ACR).
RECOMENDACIONES:
- Se sugiere correlación con ecografía mamaria actualizada y/o con estudios anteriores y control mamográfico anual.